Edad: 40 años
Indicación: Primer control mamográfico
Antecedentes familiares: No
Terapia hormonal: No
Última menstruación: el mes pasado
Número de hijos: 1
MAMOGRAFÍA DIGITALIZADA BILATERAL CRÁNEO-CAUDAL Y MEDIO LATERAL OBLÍCUAS
No se observan alteraciones cutáneas ni del pezón.
Las mamas se presentan heterogéneamente densas que podría ocultar algunos nódulos pequeños (ACR tipo c).
No se visualizan calcificaciones sospechosas de malignidad.
Se evidencian calcificaciones aisladas, con caracteres de calcificaciones cutáneas, en ambas mamas.
Imágenes nodulares visualizados parcialmente, con caracteres ganglionares, en ambas regiones pectoaxilares.
CONCLUSIÓN:
- Mamas con áreas densas.
- Calcificaciones con caracteres benignos en ambas mamas.
- BI-RADS ® 2 (según la ACR).
RECOMENDACIONES:
- Se sugiere correlación con ecografía mamaria debido al patrón mamográfico.